Edad: 55 años
Motivo del estudio: Control
Historia familiar: Hermana(s)
Terapia hormonal: No
Última menstruación: hace 6 años
Número de hijos: 2

MAMOGRAFÍA DIGITAL BILATERAL CRÁNEO-CAUDAL Y MEDIO LATERAL OBLÍCUAS
NO SE OBSERVAN ALTERACIONES CUTÁNEAS NI DEL MAMELÓN.
LAS MAMAS ESTÁN COMPUESTAS POR SECTORES DISPERSOS DE DENSIDAD FIBROGLANDULAR (MAMAS TIPO B).
EN LA UNIÓN DE CUADRANTES INTERNOS, PLANO MEDIO DE LA MAMA DERECHA, SE VISUALIZA UNA IMAGEN NODULAR OVALADA, ISODENSA, DE MÁRGENES OSCURECIDOS, DE 6 MM DE DIÁMETRO MAYOR.
NO SE OBSERVAN CALCIFICACIONES SOSPECHOSAS.
SE EVIDENCIAN CALCIFICACIONES PUNTIFORMES AISLADAS EN AMBAS MAMAS.
IMÁGENES NODULARES CON CARACTERES GANGLIONARES EN AMBAS REGIONES PECTOAXILARES.
CONCLUSIÓN:
- IMAGEN NODULAR DE NATURALEZA A DETERMINAR EN MAMA DERECHA.
- CALCIFICACIONES CON CARACTERES BENIGNOS EN AMBAS MAMAS.
- BI-RADS 0 (Según la ACR).
RECOMENDACIONES:
- SE SUGIERE CORRELACIÓN CON ECOGRAFÍA MAMARIA Y CON ESTUDIOS ANTERIORES.